Edad: 58 años
Motivo del estudio: Mastectomía derecha por Cancer
Historia familiar: No
Terapia hormonal: No
Última menstruación: hace 10 años
Hijos: 3
MAMOGRAFÍA DIGITALIZADA IZQUIERDA CRÁNEO-CAUDAL, MEDIO LATERAL OBLÍCUA Y LATERAL ESTRICTA
No se observan alteraciones cutáneas ni del pezón.
La mama se presenta heterogéneamente densa, lo que podría ocultar algunos nódulos pequeños (mama tipo c).
En el CSE, plano medio, se visualiza una pequeña imagen nodular ovalada, isodensa, circunscrita, de 3 mm de diámetro mayor, con caracteres de ganglio linfático intramamario.
No se observan calcificaciones sospechosas.
Se evidencian calcificaciones vasculares incipientes y puntiformes aisladas.
Imágenes nodulares con caracteres ganglionares, en la región pectoaxilar.
Sin cambios significativos con respecto a mamografía anterior.
CONCLUSIÓN:
- Mama con áreas densas.
- Imagen nodular con carácter de GLI.
- Calcificaciones con caracteres benignos.
- Bi-rads 2 (según la ACR).
RECOMENDACIONES:
- Se sugiere correlación con ecografía mamaria debido al patrón mamográfico.